Edad: 42 años
Indicación: Control
Historia familiar: No
Tratamiento hormonal: No
Última menstruación: hace 4 años
Número de hijos: 1

MAMOGRAFÍA DIGITALIZADA BILATERAL CRÁNEO-CAUDAL Y MEDIO LATERAL OBLÍCUAS
NO SE OBSERVAN ALTERACIONES CUTÁNEAS NI DEL PEZÓN.
LAS MAMAS SON MUY DENSAS, LO QUE DISMINUYE LA SENSIBILIDAD MAMOGRÁFICA (MAMAS TIPO D).
NO SE OBSERVAN CALCIFICACIONES SOSPECHOSAS.
SE VISUALIZAN CALCIFICACIONES PUNTIFORMES AISLADAS EN AMBAS MAMAS.
IMÁGENES NODULARES CON CARACTERES GANGLIONARES, EN LA REGIÓN PECTOAXILAR IZQUIERDA.
SIN CAMBIOS SIGNIFICATIVOS CON RESPECTO A MAMOGRAFÍA ANTERIOR.
CONCLUSIÓN:
- MAMAS DENSAS.
- CALCIFICACIONES CON CARACTERES BENIGNOS EN AMBAS MAMAS.
- BI-RADS 2 (Según la ACR).
RECOMENDACIONES:
- SE SUGIERE ECOGRAFÍA MAMARIA DEBIDO AL PATRÓN MAMOGRÁFICO.